Edad: 48 años
Motivo del estudio: Control
Historia familiar: No
Tratamiento hormonal: ACO y T4
Última menstruación: hace más de 1 año
Hijos: 1
MAMOGRAFÍA DIGITAL BILATERAL CRÁNEO-CAUDAL Y MEDIO LATERAL OBLÍCUAS
NO SE OBSERVAN ALTERACIONES CUTÁNEAS NI DEL MAMELÓN.
LAS MAMAS ESTÁN COMPUESTAS POR SECTORES DISPERSOS DE DENSIDAD FIBROGLANDULAR, OBSERVÁNDOSE MAYOR CONFLUENCIA ESTROMAL EN AMBAS REGIONES RETROAREOLARES (TIPO B).
NO SE OBSERVAN CALCIFICACIONES SOSPECHOSAS.
SE VISUALIZAN CALCIFICACIONES PUNTIFORMES AISLADAS EN AMBAS MAMAS.
IMÁGENES NODULARES CON CARACTERES GANGLIONARES EN AMBAS REGIONES PECTOAXILARES.
SIN CAMBIOS SIGNIFICATIVOS CON RESPECTO A MAMOGRAFÍAS ANTERIORES REALIZADAS EN EL 2018, 2019 Y 2020 EN ESTE MISMO SERVICIO.
CONCLUSIÓN:
- CALCIFICACIONES CON CARACTERES BENIGNOS EN AMBAS MAMAS.
- BI-RADS 2 (Según la ACR).
RECOMENDACIONES:
- SE SUGIERE CORRELACIÓN CON ECOGRAFÍA MAMARIA Y CONTROL MAMOGRÁFICO ANUAL.